EDAD: 62 años
MOTIVO DEL ESTUDIO: Control
ANTECEDENTES FAMILIARES: Prima(s)
TRATAMIENTO HORMONAL: No
FUM: hace 9 años
NÚMERO DE HIJOS: 2
MAMOGRAFÍA DIGITAL BILATERAL CRÁNEO-CAUDAL Y MEDIO LATERAL OBLÍCUAS
NO SE OBSERVAN ALTERACIONES CUTÁNEAS NI DEL PEZÓN.
LAS MAMAS ESTÁN COMPUESTAS POR TEJIDO ADIPOSO CASI EN SU TOTALIDAD (TIPO A).
NO SE OBSERVAN CALCIFICACIONES SOSPECHOSAS.
SE EVIDENCIAN CALCIFICACIONES AISLADAS CON CARACTERES DE BENIGNIDAD EN AMBAS MAMAS.
IMÁGENES NODULARES CON CARACTERES GANGLIONARES, EN AMBAS REGIONES PECTOAXILARES.
SIN CAMBIOS SIGNIFICATIVOS CON RESPECTO A MAMOGRAFÍAS ANTERIORES.
CONCLUSIÓN:
- CALCIFICACIONES CON CARACTERES BENIGNOS EN AMBAS MAMAS.
- BI-RADS 2 (Según la ACR).
RECOMENDACIONES:
- SE SUGIERE CONTROL MAMOGRÁFICO ANUAL.